Edad: 57 años
Indicación: Control
Historia familiar: No
Tratamiento hormonal: T4
Última menstruación: hace 7 años
Hijos: 3

MAMOGRAFÍA DIGITALIZADA BILATERAL CRÁNEO-CAUDAL Y MEDIO LATERAL OBLÍCUAS
No se observan alteraciones cutáneas ni del pezón.
Las mamas se presentan heterogéneamente densas que podría ocultar algunos nódulos pequeños (mamas tipo c).
No se observan calcificaciones sospechosas.
Se visualizan calcificaciones vasculares incipientes en ambas mamas y una anular en la mama derecha.
Imágenes nodulares con caracteres ganglionares en ambas regiones pectoaxilares.
Sin cambios significativos con respecto a mamografía anterior.
CONCLUSIÓN:
- Mamas con áreas densas.
- Calcificaciones con caracteres benignos en ambas mamas.
- Bi-rads 2 (según la ACR).
RECOMENDACIONES:
- Se sugiere correlación con ecografía mamaria debido al patrón mamográfico y control mamográfico anual.